EDAD: 44 años
MOTIVO: Control
ANTECEDENTES FAMILIARES: No
TERAPIA HORMONAL: No
ÚLTIMA MENSTRUACIÓN: este mes
HIJOS: 3

MAMOGRAFÍA DIGITAL BILATERAL CRÁNEO-CAUDAL Y MEDIO LATERAL OBLÍCUAS
NO SE OBSERVAN ALTERACIONES CUTÁNEAS NI DEL MAMELÓN.
LAS MAMAS ESTÁN COMPUESTAS POR SECTORES DISPERSOS DE DENSIDAD FIBROGLANDULAR (MAMAS TIPO B).
NO SE OBSERVAN CALCIFICACIONES SOSPECHOSAS.
SE VISUALIZAN CALCIFICACIONES PUNTIFORMES AISLADAS EN AMBAS MAMAS.
EN AMBAS REGIONES PECTOAXILAR SE EVIDENCIA ESTROMA MAMARIO ESCASO, COMPATIBLE CON MAMA SUPERNUMERARIA TIPO IV (CLASIFICACIÓN DE KAJAVA).
IMÁGENES NODULARES CON CARACTERES GANGLIONARES EN AMBAS REGIONES PECTOAXILARES.
SIN CAMBIOS SIGNIFICATIVOS CON RESPECTO A MAMOGRAFÍAS ANTERIORES REALIZADAS EN EL 2018, 2019 Y 2020 EN ESTE MISMO SERVICIO.
CONCLUSIÓN:
- CALCIFICACIONES CON CARACTERES BENIGNOS EN AMBAS MAMAS.
- IMAGEN COMPATIBLE CON MAMA AXILAR BILATERAL.
- BI-RADS 2 (Según la ACR).
RECOMENDACIONES:
- SE SUGIERE CORRELACIÓN CON ECOGRAFÍA MAMARIA Y CONTROL MAMOGRÁFICO ANUAL.